Edad: 75 años
Indicación: Control
Historia familiar: Tía(s)
Terapia hormonal: No
Última menstruación: hace 24 años
Hijos: 2

MAMOGRAFÍA DIGITALIZADA BILATERAL CRÁNEO-CAUDAL Y MEDIO LATERAL OBLÍCUAS
No se observan alteraciones cutáneas ni del pezón.
Las mamas están compuestas por sectores dispersos de densidad fibroglandular (ACR tipo b).
En el CII, plano posterior de la mama izquierda, se visualiza una imagen nodular ovalada, isodensa, circunscrita, de 7 mm de diámetro mayor, sin cambios con respecto a mamografía anterior.
Se evidencian calcificaciones vasculares incipientes y puntiformes aisladas en ambas mamas.
No se observan calcificaciones sospechosas de malignidad.
Imágenes nodulares con caracteres ganglionares en ambas regiones pectoaxilares.
Región pectoaxilar izquierda ligeramente prominente, a expensas de tejido adiposo.
CONCLUSIÓN:
- Imagen nodular en mama izquierda, la cual, según última ecografía mamaria con la que contamos, correspondería a formación quística simple.
- Calcificaciones con caracteres benignos en ambas mamas.
- BI-RADS ® 2 (según la ACR).
RECOMENDACIONES:
- Se sugiere control anual.